Edad: 61 años
Indicación: Control
Historia familiar: Prima(s)
Terapia hormonal: No
Última menstruación: hace 12 años
Número de hijos: 0

MAMOGRAFÍA DIGITALIZADA BILATERAL CRÁNEO-CAUDAL Y MEDIO LATERAL OBLÍCUAS
NO SE OBSERVAN ALTERACIONES CUTÁNEAS NI DEL PEZÓN.
LAS MAMAS ESTÁN COMPUESTAS POR SECTORES DISPERSOS DE DENSIDAD FIBROGLANDULAR (MAMAS TIPO B).
EN AMBAS MAMAS SE VISUALIZAN VARIAS IMÁGENES NODULARES OVALADAS, ISODENSAS Y DE MÁRGENES OSCURECIDOS, QUE MIDEN ENTRE 4 Y 8 MM DE DIÁMETRO MAYOR, ALGUNAS DEL LADO IZQUIERDO, CON CALCIFICACIONES GROSERAS ASOCIADAS, COMPATIBLES CON FIBROADENOMAS INVOLUTIVOS CALCIFICADOS.
NO SE OBSERVAN CALCIFICACIONES SOSPECHOSAS.
SE EVIDENCIAN CALCIFICACIONES REDONDEADAS AISLADAS EN AMBAS MAMAS.
IMÁGENES NODULARES CON CARACTERES GANGLIONARES EN AMBAS REGIONES PECTOAXILARES.
CONCLUSIÓN:
- IMÁGENES NODULARES DE NATURALEZA A DETERMINAR EN AMBAS MAMAS.
- CALCIFICACIONES CON CARACTERES BENIGNOS EN AMBAS MAMAS.
- BI-RADS 0 (Según la ACR). Requerirá de imágenes adicionales.
RECOMENDACIONES:
- SE SUGIERE CORRELACIÓN CON ECOGRAFÍA MAMARIA O CON ESTUDIOS ANTERIORES PARA POSTERIOR RECATEGORIZACIÓN.